Edad: 55 años
Motivo del estudio: Control
Antecedentes familiares: Prima(s)
Tratamiento hormonal: No
Última menstruación: hace 11 años
Hijos: 5

MAMOGRAFÍA DIGITAL BILATERAL CRÁNEO-CAUDAL Y MEDIO LATERAL OBLÍCUAS
NO SE OBSERVAN ALTERACIONES CUTÁNEAS.-
LAS MAMAS SE PRESENTAN HETEROGÉNEAMENTE DENSAS QUE PODRÍAN OCULTAR ALGUNOS NÓDULOS PEQUEÑOS (MAMAS TIPO C).-
NO SE OBSERVAN  CALCIFICACIONES SOSPECHOSAS.-
SE VISUALIZAN CALCIFICACIONES PUNTIFORMES AISLADAS EN AMBAS MAMAS.-
LAS REGIONES PECTOAXILARES ABARCADAS SE PRESENTAN LIBRES.-
CONCLUSIÓN:
- MAMAS CON ÁREAS DENSAS.-
- CALCIFICACIONES CON CARACTERES BENIGNOS EN AMBAS MAMAS.-
- BI-RADS 2 (Según la ACR).-
RECOMENDACIONES:
- SE SUGIERE CORRELACIÓN CON ECOGRAFÍA MAMARIA DEBIDO AL PATRÓN MAMOGRÁFICO.-